Edad: 49 años
Motivo: Control
Antecedentes familiares: No
Tratamiento hormonal: Antic
Última menstruación: el mes pasado
Número de hijos: 2

MAMOGRAFÍA DIGITAL BILATERAL CRÁNEO-CAUDAL Y MEDIO LATERAL OBLÍCUAS
NO SE OBSERVAN ALTERACIONES CUTÁNEAS NI DEL MAMELÓN.
LAS MAMAS ESTÁN COMPUESTAS POR SECTORES DISPERSOS DE DENSIDAD FIBROGLANDULAR (MAMAS TIPO B).
EN EL CSE, PLANO POSTERIOR DE LA MAMA DERECHA, SE VISUALIZAN AL MENOS TRES IMÁGENES NODULARES OVALADAS, ISODENSAS, CIRCUNSCRITAS, QUE MIDEN ENTRE 3 Y 6 MM DE DIÁMETRO MAYOR, CON CARACTERES DE GANGLIOS LINFÁTICOS INTRAMAMARIOS.
NO SE OBSERVAN CALCIFICACIONES SOSPECHOSAS.
SE EVIDENCIAN CALCIFICACIONES VASCULARES INCIPIENTES Y PUNTIFORMES AISLADAS EN AMBAS MAMAS.
IMÁGENES NODULARES CON CARACTERES GANGLIONARES EN AMBAS REGIONES PECTOAXILARES.
SIN CAMBIOS SIGNIFICATIVOS CON RESPECTO A MAMOGRAFÍA ANTERIOR DE FECHA 06-02-17.
CONCLUSIÓN:
- IMÁGENES NODULARES CON CARACTERES DE GLI EN MAMA DERECHA.
- CALCIFICACIONES CON CARACTERES BENIGNOS EN AMBAS MAMAS.
- BI-RADS 2 (Según la ACR).
RECOMENDACIONES:
- SE SUGIERE CONTROLES HABITUALES.